Edad: 54 años
Motivo: Cirugía de mama derecha por nódulo hace 16 años
Antecedentes familiares: No
Tratamiento hormonal: No
Número de hijos: 1
MAMOGRAFÍA DIGITALIZADA BILATERAL CRÁNEO-CAUDAL Y MEDIO LATERAL OBLÍCUAS
No se observan alteraciones cutáneas ni del pezón.
Las mamas se presentan heterogéneamente densas que podría ocultar algunos nódulos pequeños (ACR tipo c).
En el CSE, plano posterior de la mama izquierda, se visualiza una imagen nodular ovalada, isodensa, circunscrita, de 5 mm de diámetro mayor, con caracteres de ganglio linfático intramamario.
No se observan calcificaciones sospechosas de malignidad.
Se evidencian calcificaciones vasculares incipientes y redondeadas aisladas en ambas mamas, más numerosas del lado izquierdo.
Imágenes nodulares con caracteres ganglionares en ambas regiones pectoaxilares.
Sin cambios significativos con respecto a mamografía anterior.
CONCLUSIÓN Y VALORACIÓN:
- Mamas con áreas densas.
- Imagen nodular con carácter de GLI en la mama izquierda.
- Calcificaciones con caracteres benignos en ambas mamas.
- BI-RADS ® 2 (según la ACR).
RECOMENDACIONES:
- Se sugiere correlación con ecografía mamaria debido al patrón mamográfico y control mamográfico anual.